Edad: 60 años
Motivo del estudio: Control
Historia familiar: Tía(s)
Terapia hormonal: No
Última menstruación: hace 10 años
Hijos: 4

MAMOGRAFÍA DIGITAL BILATERAL CRÁNEO-CAUDAL Y MEDIO LATERAL OBLÍCUAS
NO SE OBSERVAN ALTERACIONES CUTÁNEAS NI DEL MAMELÓN.
LAS MAMAS ESTÁN COMPUESTAS POR SECTORES DISPERSOS DE DENSIDAD FIBROGLANDULAR, OBSERVÁNDOSE MAYOR CONFLUENCIA ESTROMAL EN AMBAS REGIONES RETROAREOLARES (TIPO B).
EN LA UNIÓN DE CUADRANTES SUPERIORES, PLANO MEDIO DE LA MAMA DERECHA, SE VISUALIZA UNA PEQUEÑA IMAGEN NODULAR OVALADA, ISODENSA, CIRCUNSCRITA, DE 3 MM DE DIÁMETRO MAYOR, CON CARACTERES DE GANGLIO LINFÁTICO INTRAMAMARIO.
NO SE OBSERVAN CALCIFICACIONES SOSPECHOSAS.
SE EVIDENCIAN CALCIFICACIONES PUNTIFORMES AISLADAS EN AMBAS MAMAS.
IMÁGENES NODULARES CON CARACTERES GANGLIONARES. CON CARACTERES HABITUALES, EN AMBAS REGIONES PECTOAXILARES.
SIN CAMBIOS SIGNIFICATIVOS CON RESPECTO A MAMOGRAFÍA ANTERIOR DE FECHA 20-02-19.
CONCLUSIÓN:
- IMAGEN NODULAR CON CARÁCTER DE GLI EN MAMA DERECHA.
- CALCIFICACIONES CON CARACTERES BENIGNOS EN AMBAS MAMAS.
- BI-RADS 2 (Según la ACR).
RECOMENDACIONES:
- SE SUGIERE CONTROL ANUAL.